Edad: 57 años
Indicación: Control
Historia familiar: No
Tratamiento hormonal: No
FUM: hace 12 años
Número de hijos: 2

MAMOGRAFÍA DIGITALIZADA BILATERAL CRÁNEO-CAUDAL Y MEDIO LATERAL OBLÍCUAS
No se observan alteraciones cutáneas ni del pezón.
Las mamas se presentan heterogéneamente densas que podría ocultar algunos nódulos pequeños (ACR tipo c).
En ambas mamas impresionan algunas opacidades nodulares ovaladas, isodensas y de márgenes oscurecidos, que miden entre 5 y 10 mm de diámetro mayor, una de ellas, ubicada en la mama izquierda, ya biopsiada.
Se evidencian calcificaciones redondeadas aisladas en ambas mamas.
No se visualizan calcificaciones sospechosas de malignidad.
Imágenes nodulares con caracteres ganglionares, en ambas regiones pectoaxilares.
Biopsia practicada en fecha 05-11-21 informa adenosis esclerosante, sin evidencia de proceso neoplásico maligno.
VALORACIÓN:
- BI-RADS ® 2 (según la ACR).
RECOMENDACIONES:
- Se sugiere correlación con ecografía mamaria y control mamográfico anual.